EDAD: 47 años
INDICACIÓN: Control
HISTORIA FAMILIAR: No
TERAPIA HORMONAL: Antic
FUM: este mes
MAMOGRAFÍA DIGITAL BILATERAL CRÁNEO-CAUDAL Y MEDIO LATERAL OBLÍCUAS
NO SE OBSERVAN ALTERACIONES CUTÁNEAS NI DEL MAMELÓN.
LAS MAMAS SE PRESENTAN HETEROGÉNEAMENTE DENSAS, QUE PODRÍA OCULTAR ALGUNOS NÓDULOS PEQUEÑOS (MAMAS TIPO C).
EN LA REGIÓN RETROAREOLAR DE LA MAMA DERECHA Y CON PROYECCIÓN PERIFÉRICA, SE VISUALIZA UNA IMAGEN NODULAR OVALADA, ISODENSA, CIRCUNSCRITA, DE 5 MM DE DIÁMETRO MAYOR, CON CARACTERES DE NEVUS CUTÁNEO.
NO SE OBSERVAN CALCIFICACIONES SOSPECHOSAS.
SE VISUALIZAN CALCIFICACIONES PUNTIFORMES AISLADAS EN AMBAS MAMAS.
IMAGEN NODULAR CON CARÁCTER GANGLIONAR EN LA REGIÓN PECTOAXILAR IZQUIERDA.
CONCLUSIÓN:
- MAMAS CON ÁREAS DENSAS.
- CALCIFICACIONES CON CARACTERES BENIGNOS EN AMBAS MAMAS.
- BI-RADS 2 (Según la ACR).
RECOMENDACIONES:
- SE SUGIERE CORRELACIÓN CON ECOGRAFÍA MAMARIA DEBIDO AL PATRÓN MAMOGRÁFICO Y CONTROL MAMOGRÁFICO ANUAL.